Edad: 70 años
Indicación: Control
Historia familiar: No
Terapia hormonal: No
FUM: hace 20 años
Número de hijos: 2

MAMOGRAFÍA DIGITALIZADA BILATERAL CRÁNEO-CAUDAL Y MEDIO LATERAL OBLÍCUAS
No se observan alteraciones cutáneas ni del pezón.
Las mamas están compuestas por tejido adiposo casi en su totalidad (ACR tipo a).
En el CII, plano posterior de la mama izquierda, se visualiza una opacidad nodular isodensa, redondeada, circunscrita, de 8 mm de diámetro (¿nevus?).
Se evidencian calcificaciones vasculares incipientes y anulares difusas en ambas mamas.
No se visualizan calcificaciones sospechosas de malignidad.
Imágenes nodulares con caracteres ganglionares en ambas regiones pectoaxilares.
No se cuenta con estudios previos para informe comparativo.
CONCLUSIÓN Y VALORACIÓN:
- Imagen nodular de aspecto benigno en mama izquierda.
- Calcificaciones con caracteres benignos en ambas mamas.
- BI-RADS ® 2 (según la ACR).
RECOMENDACIONES:
- Se sugiere control mamográfico anual.